Edad: 69 años
Indicación: Control
Antecedentes familiares: No
Terapia hormonal: No
FUM: hace 17 años
Hijos: 5
MAMOGRAFÍA DIGITAL BILATERAL CRÁNEO-CAUDAL Y MEDIO LATERAL OBLÍCUAS
NO SE OBSERVAN ALTERACIONES CUTÁNEAS NI DEL MAMELÓN.
LAS MAMAS ESTÁN COMPUESTAS POR TEJIDO ADIPOSO CASI EN SU TOTALIDAD (MAMAS TIPO A).
EN EL CSE, PLANO MEDIO DE LA MAMA DERECHA, SE VISUALIZA UNA PEQUEÑA IMAGEN NODULAR OVALADA, ISODENSA, CIRCUNSCRIPTA, DE 4 MM DE DIÁMETRO MAYOR, CON CARACTERES DE GANGLIO LINFÁTICO INTRAMAMARIO.
NO SE OBSERVAN CALCIFICACIONES SOSPECHOSAS.
SE EVIDENCIAN CALCIFICACIONES VASCULARES Y ANULARES EN AMBAS MAMAS.
IMÁGENES NODULARES CON CARACTERES GAGNLIONARES, EN AMBAS REGIONES PECTOAXILARES.
SIN CAMBIOS SIGNIFICATIVOS CON RESPECTO A MAMOGRAFÍA ANTERIOR DEL 26-11-18.
CONCLUSIÓN:
- IMAGEN NODULAR CON CARÁCTER DE GLI EN MAMA DERECHA.
- CALCIFICACIONES CON CARACTERES BENIGNOS EN AMBAS MAMAS.
- BI-RADS 2 (Según la ACR).
RECOMENDACIONES:
- SE SUGIERE CONTROL MAMOGRÁFICO ANUAL.